EDAD: 61 años
MOTIVO DEL ESTUDIO: Dolor en mama derecha
ANTECEDENTES FAMILIARES: No
TRATAMIENTO HORMONAL: No
ÚLTIMA MENSTRUACIÓN: hace 12 años
HIJOS: 7
MAMOGRAFÍA DIGITALIZADA BILATERAL CRÁNEO-CAUDAL Y MEDIO LATERAL OBLÍCUAS
Las mamas están compuestas por tejido adiposo casi en su totalidad (ACR tipo a).
No se visualizan calcificaciones sospechosas de malignidad.
En la región retroareolar de la mama derecha, impresiona área de asimetría focal, asociada a ligero engrosamiento cutáneo y trabecular y a calcificaciones de aspecto cutáneo.
Se evidencian calcificaciones vasculares y redondeadas aisladas en ambas mamas.
Imágenes nodulares con caracteres ganglionares en ambas regiones pectoaxilares.
CONCLUSIÓN Y VALORACIÓN:
- Área de asimetría focal retroareolar derecha.
- Calcificaciones con caracteres benignos en ambas mamas.
Ecografía mamaria previa informa imagen sugerente de proceso inflamatorio local del tejido celular subcutáneo en mama derecha.
- BI-RADS ® 2 (según la ACR).
RECOMENDACIONES:
- Se sugiere controles según criterio del médico tratante.